Edad: 40 años
Motivo: Mastalgia derecha - Primer control mamográfico
Historia familiar: No
Terapia hormonal: No
FUM: hace más de 7 años
Número de hijos: 2
MAMOGRAFÍA DIGITAL BILATERAL CRÁNEO-CAUDAL Y MEDIO LATERAL OBLÍCUAS
NO SE OBSERVAN ALTERACIONES CUTÁNEAS NI DEL MAMELÓN.
LAS MAMAS SON MUY DENSAS, LO QUE DISMINUYE LA SENSIBILIDAD MAMOGRÁFICA (TIPO D).
NO SE OBSERVAN CALCIFICACIONES SOSPECHOSAS.
SE VISUALIZAN CALCIFICACIONES PUNTIFORMES AISLADAS EN AMBAS MAMAS.
LAS REGIONES PECTOAXILARES ABARCADAS SE PRESENTAN LIBRES.
CONCLUSIÓN:
- MAMAS DENSAS.
- CALCIFICACIONES CON CARACTERES BENIGNOS EN AMBAS MAMAS.
- BI-RADS 2 (Según la ACR).
RECOMENDACIONES:
- SE SUGIERE ECOGRAFÍA MAMARIA DEBIDO AL PATRÓN MAMOGRÁFICO.